Edad: 63 años
Indicación: Control
Historia familiar: No
Terapia hormonal: No
Última menstruación: hace 9 años
Hijos: 4
MAMOGRAFÍA DIGITALIZADA BILATERAL CRÁNEO-CAUDAL Y MEDIO LATERAL OBLÍCUAS
NO SE OBSERVAN ALTERACIONES CUTÁNEAS NI DEL PEZÓN.
LAS MAMAS ESTÁN COMPUESTAS POR TEJIDO ADIPOSO CASI EN SU TOTALIDAD (MAMAS TIPO A).
EN LA INCIDENCIA MLO, REGIÓN SUPERIOR, PLANO POSTERIOR DE LA MAMA IZQUIERDA, SE VISUALIZA UNA PEQUEÑA IMAGEN NODULAR OVALADA, ISODENSA, CIRCUNSCRIPTA, DE 5 MM DE DIÁMETRO MAYOR, CON CARACTERES DE GANGLIO LINFÁTICO INTRAMAMARIO.
NO SE OBSERVAN CALCIFICACIONES SOSPECHOSAS.
SE EVIDENCIAN CALCIFICACIONES VASCULARES INCIPIENTES EN AMBAS MAMAS.
IMÁGENES NODULARES CON CARACTERES GAGNLIONARES, EN LA REGIÓN PECTOAXILAR IZQUIERDA.
CONCLUSIÓN:
- IMAGEN NODULAR CON CARÁCTER DE GLI EN MAMA IZQUIERDA.
- CALCIFICACIONES CON CARACTERES BENIGNOS EN AMBAS MAMAS.
- BI-RADS 2 (Según la ACR).
RECOMENDACIONES:
- SE SUGIERE CONTROL MAMOGRÁFICO ANUAL.